Edad: 59 años
Motivo: Control
Antecedentes familiares: No
Tratamiento hormonal: No
FUM: hace 14 años
Número de hijos: 3
MAMOGRAFÍA DIGITALIZADA BILATERAL CRÁNEO-CAUDAL Y MEDIO LATERAL OBLÍCUAS
No se observan alteraciones cutáneas ni del pezón.
Las mamas se presentan heterogéneamente densas que podría ocultar algunos nódulos pequeños (ACR tipo c).
No se visualizan calcificaciones sospechosas.
Se evidencian calcificaciones vasculares en ambas mamas.
Imágenes nodulares con caracteres ganglionares en ambas regiones pectoaxilares.
CONCLUSIÓN:
- Mamas con áreas densas.
- Calcificaciones con caracteres benignos en ambas mamas.
- BI-RADS ® 2 (según la ACR).
RECOMENDACIONES:
- Se sugiere correlación con ecografía mamaria debido al patrón mamográfico.